Edad: 46 años
Indicación: Control
Antecedentes familiares: No
Terapia hormonal: No
FUM: hace 5 años
Número de hijos: 1

MAMOGRAFÍA DIGITALIZADA BILATERAL CRÁNEO-CAUDAL Y MEDIO LATERAL OBLÍCUAS
No se observan alteraciones cutáneas ni del pezón.
Las mamas están compuestas por sectores dispersos de densidad fibroglandular (ACR tipo b).
En ambas mamas se visualizan algunas imágenes nodulares redondeadas, circunscritas, de contenido adiposo, que miden en promedio 3 mm de diámetro, con caracteres de quistes oleosos.
En el CSE, plano medio de la mama izquierda, impresiona un área de asimetría focal, la cual podría corresponder a una superposición estromal. Adyacente a la misma, en el plano anterior, se visualiza una imagen nodular ovalada, isodensa, circunscrita, de 7 mm de diámetro mayor, ya delimitadas en mamografía anterior.
Se evidencian calcificaciones vasculares incipientes y puntiformes aisladas en ambas mamas.
No se visualizan calcificaciones sospechosas de malignidad.
Imágenes nodulares con caracteres ganglionares, en ambas regiones pectoaxilares.
CONCLUSIÓN Y VALORACIÓN:
- Imágenes nodulares compatibles con quistes oleosos en ambas mamas.
- Área de asimetría focal e imagen nodular, de aspecto benigno, en la mama izquierda.
- Calcificaciones con caracteres benignos en ambas mamas.
- BI-RADS ® 2 (según la ACR).
RECOMENDACIONES:
- Se sugiere correlación con ecografía mamaria y control mamográfico anual.